Edad: 49 años
Indicación: Primer control mamográfico
Antecedentes familiares: No
Tratamiento hormonal: No
FUM: este mes
Hijos: 3
MAMOGRAFÍA DIGITALIZADA BILATERAL CRÁNEO-CAUDAL Y MEDIO LATERAL OBLÍCUAS
NO SE OBSERVAN ALTERACIONES CUTÁNEAS NI DEL PEZÓN.
LAS MAMAS ESTÁN COMPUESTAS POR SECTORES DISPERSOS DE DENSIDAD FIBROGLANDULAR (MAMAS TIPO B).
NO SE OBSERVAN CALCIFICACIONES SOSPECHOSAS.
SE VISUALIZAN CALCIFICACIONES VASCULARES INCIPIENTES EN LA MAMA IZQUIERDA Y UNA CALCIFICACIÓN REDONDEADA AISLADA EN LA MAMA DERECHA.
IMÁGENES NODULARES CON CARACTERES GANGLIONARES EN AMBAS REGIONES PECTOAXILARES.
CONCLUSIÓN:
- CALCIFICACIONES CON CARACTERES BENIGOS EN AMBAS MAMAS.
- BI-RADS 2 (Según la ACR).
RECOMENDACIONES:
- SE SUGIERE CORRELACIÓN CON ECOGRAFIA MAMARIA Y CONTROL MAMOGRÁFICO ANUAL.